Edad: 51 años
Indicación: Control
Historia familiar: Tía(s)
Tratamiento hormonal: T4
Última menstruación: el mes pasado
Número de hijos: 3

MAMOGRAFÍA DIGITAL BILATERAL CRÁNEO-CAUDAL Y MEDIO LATERAL OBLÍCUAS
NO SE OBSERVAN ALTERACIONES CUTÁNEAS NI DEL MAMELÓN.
LAS MAMAS ESTÁN COMPUESTAS POR SECTORES DISPERSOS DE DENSIDAD FIBROGLANDULAR (MAMAS TIPO B).
NO SE OBSERVAN CALCIFICACIONES SOSPECHOSAS.
SE EVIDENCIAN CALCIFICACIONES PUNTIFORMES AISLADAS EN AMBAS MAMAS.
IMÁGENES NODULARES CON CARACTERES GANGLIONARES EN LA REGIÓN PECTOAXILAR IZQUIERDA.
AMBAS REGIONES PECTOAXILARES LIGERAMENTE PROMINENTES, A EXPENSAS DE TEJIDO ADIPOSO.
SIN CAMBIOS SIGNIFICATIVOS CON RESPECTO A MAMOGRAFÍA ANTERIOR REALIZADA EN FECHA 04-02-21 EN ESTE MISMO SERVICIO.
CONCLUSIÓN:
- CALCIFICACIONES CON CARACTERES BENIGNOS EN AMBAS MAMAS.
- BI-RADS 2 (Según la ACR).
RECOMENDACIONES:
- SE SUGIERE CORRELACIÓN CON ECOGRAFÍA MAMARIA Y CONTROL MAMOGRÁFICO ANUAL.